Edad: 44 años
Indicación: Cirugía de nódulo en mama derecha – Cicatriz periareolar dcho.
Historia familiar: No
Terapia hormonal: No
FUM: el mes pasado
Número de hijos: 1

MAMOGRAFÍA DIGITALIZADA BILATERAL CRÁNEO-CAUDAL Y MEDIO LATERAL OBLÍCUAS
NO SE OBSERVAN ALTERACIONES CUTÁNEAS NI DEL PEZÓN.
LAS MAMAS SE PRESENTAN HETEROGÉNEAMENTE DENSAS QUE PODRÍA OCULTAR ALGUNOS NÓDULOS PEQUEÑOS (MAMAS TIPO C).
EN LA UNIÓN DE CUADRANTES, PLANO MEDIO DE LA MAMA DERECHA, SE VISUALIZA UNA IMAGEN NODULAR REDONDEADA, ISODENSA Y DE MÁRGENES OSCURECIDOS, QUE MIDE 7 MM DE DIÁMETRO.
NO SE OBSERVAN CALCIFICACIONES SOSPECHOSAS.
SE EVIDENCIAN CALCIFICACIONES PUNTIFORMES AISLADAS EN AMBAS MAMAS.
IMÁGENES NODULARES CON CARACTERES GANGLIONARES EN AMBAS REGIONES PECTOAXILARES.
CONCLUSIÓN:
- MAMAS CON ÁREAS DENSAS.
- IMAGEN NODULAR DE NATURALEZA A DETERMINAR EN MAMA DERECHA.
- CALCIFICACIONES CON CARACTERES BENIGNOS EN AMBAS MAMAS.
- BI-RADS 0 (Según la ACR). Requerirá de estudio complementario.
RECOMENDACIONES:
- SE SUGIERE ECOGRAFÍA MAMARIA PARA POSTERIOR RECATEGORIZACIÓN.